Edad: 45 años
Motivo del estudio: Reducción mamaria bilateral
Historia familiar: No
Tratamiento hormonal: No
FUM: este mes
Número de hijos: 2
MAMOGRAFÍA DIGITAL BILATERAL CRÁNEO-CAUDAL Y MEDIO LATERAL OBLÍCUAS
LAS MAMAS SON MUY DENSAS, LO QUE DISMINUYE LA SENSIBILIDAD MAMOGRÁFICA (TIPO D).
EN AMBAS MAMAS IMPRESIONAN ALGUNAS OPACIDADES NODULARES OVALADAS, ISODENSAS Y DE MÁRGENES OSCURECIDOS, QUE MIDEN ENTRE 4 Y 12 MM DE DIÁMETRO MAYOR, LAS CUALES REQUERIRÁN DE EVALUACIÓN ECOGRÁFICA.
NO SE OBSERVAN CALCIFICACIONES SOSPECHOSAS.
SE VISUALIZAN CALCIFICACIONES DIFUSAS, CON CARACTERES DE BENIGNIDAD, EN AMBAS MAMAS.
IMÁGENES NODULARES CON CARACTERES GANGLIONARES EN AMBAS REGIONES PECTOAXILARES.
CONCLUSIÓN:
- MAMAS DENSAS.
- OPACIDADES NODULARES DE NATURALEZA A DETERMINAR EN AMBAS MAMAS.
- CALCIFICACIONES CON CARACTERES BENIGNOS EN AMBAS MAMAS.
- BI-RADS 0 (Según la ACR). Requerirá de estudio complementario.
RECOMENDACIONES:
- SE SUGIERE ECOGRAFÍA MAMARIA PARA POSTERIOR RECATEGORIZACIÓN.